Edad: 32 años
Motivo: Primer control
Historia familiar: No
Terapia hormonal: No
FUM: el mes pasado
Hijos: 0
MAMOGRAFÍA DIGITAL BILATERAL CRÁNEO-CAUDAL Y MEDIO LATERAL OBLÍCUAS
NO SE OBSERVAN ALTERACIONES CUTÁNEAS NI DEL MAMELÓN.-
LAS MAMAS SE PRESENTAN HETEROGÉNEAMENTE DENSAS QUE PODRÍA OCULTAR ALGUNOS NÓDULOS PEQUEÑOS (MAMAS TIPO C).-
EN LA INCIDENCIA CC, REGIÓN RETROAREOLAR, PLANO ANTERIOR DE LA MAMA DERECHA, SE VISUALIZA UNA IMAGEN NODULAR REDONDEADA, ISODENSA, CIRCUNSCRITA, DE 6 MM DE DIÁMETRO (GANGLIO LINFÁTICO INTRAMAMARIO?).-
NO SE OBSERVAN  CALCIFICACIONES SOSPECHOSAS.-
IMAGEN NODULAR CON CARÁCTER GANGLIONAR EN LA REGIÓN PECTOAXILAR IZQUIERDA.-
CONCLUSIÓN:
- MAMAS CON ÁREAS DENSAS.-
- IMAGEN NODULAR DE NATURALEZA A DETERMINAR EN LA MAMA DERECHA.-
- BI-RADS 0 (Según la ACR). Requerirá de estudio complementario.-
RECOMENDACIONES:
- SE SUGIERE ECOGRAFÍA MAMARIA PARA POSTERIOR RECATEGORIZACIÓN.-